Edad: 56 años
Motivo del estudio: Control
Historia familiar: No
Terapia hormonal: No
FUM: hace 4 años
Hijos: 2
MAMOGRAFÍA DIGITAL BILATERAL CRÁNEO-CAUDAL Y MEDIO LATERAL OBLÍCUAS
NO SE OBSERVAN ALTERACIONES CUTÁNEAS NI DEL MAMELÓN.-
LAS MAMAS ESTÁN COMPUESTAS POR SECTORES DISPERSOS DE DENSIDAD FIBROGLANDULAR (TIPO B).
EN EL CII, PLANO MEDIO DE LA MAMA DERECHA, SE VISUALIZA UN ÁREA DE ASIMETRÍA FOCAL, DE 7 MM, SUGERENTE DE ESTUDIO COMPLEMENTARIO.
NO SE OBSERVAN CALCIFICACIONES SOSPECHOSAS.
SE EVIDENCIAN CALCIFICACIONES PUNTIFORMES AISLADAS EN AMBAS MAMAS.
EN AMBAS REGIONES PECTOAXILARES IMPRESIONA ESTROMA MAMARIO ESCASO, COMPATIBLE CON MAMA ECTÓPICA.
IMÁGENES NODULARES CON CARACTERES GANGLIONARES EN AMBAS REGIONES PECTOAXILARES.
CONCLUSIÓN:
- ÁREA DE DENSIDAD FOCAL ASIMÉTRICA EN MAMA DERECHA.
- CALCIFICACIONES CON CARACTERES BENIGNOS EN AMBAS MAMAS.
- IMAGEN SUGERENTE DE MAMA AXILAR BILATERAL.
- BI-RADS 0 (Según la ACR). Requerirá de imágenes adicionales.
RECOMENDACIONES:
- SE SUGIERE ECOGRAFÍA MAMARIA Y COMPARACIÓN CON ESTUDIOS ANTERIORES.